Edad: 46 años
Motivo: Control
Antecedentes familiares: No
Terapia hormonal: No
FUM: este mes
Número de hijos: 6
MAMOGRAFÍA DIGITAL BILATERAL CRÁNEO-CAUDAL Y MEDIO LATERAL OBLÍCUAS
NO SE OBSERVAN ALTERACIONES CUTÁNEAS NI DEL MAMELÓN.-
LAS MAMAS SE PRESENTAN HETEROGÉNEAMENTE DENSAS QUE PODRÍA OCULTAR ALGUNOS NÓDULOS PEQUEÑOS (MAMAS TIPO C).-
EN LA INCIDENCIA MLO, REGIÓN SUPERIOR, PLANO MEDIO DE LA MAMA IZQUIERDA, IMPRESIONA UNA IMAGEN NODULAR OVALADA, ISODENSA, CIRCUNSCRITA, DE 10 MM DE DIÁMETRO, LA CUAL REQUERIRÁ DE EVALUACIÓN ECOGRÁFICA COMPLEMENTARIA.-
NO SE OBSERVAN  CALCIFICACIONES SOSPECHOSAS.-
SE EVIDENCIAN CALCIFICACIONES PUNTIFORMES AISLADAS EN AMBAS MAMAS.
IMÁGENES NODULARES CON CARACTERES GANGLIONARES EN AMBAS REGIONES PECTOAXILARES.-
CONCLUSIÓN:
- MAMAS CON ÁREAS DENSAS.-
- IMAGEN NODULAR DE NATURALEZA A DETERMINAR EN MAMA IZQUIERDA?.-
- CALCIFICACIONES CON CARACTERES BENIGNOS EN AMBAS MAMAS.-
- BI-RADS 0 (Según la ACR). Requerirá de estudio complementario.
RECOMENDACIONES:
- SE SUGIERE ECOGRAFÍA MAMARIA PARA POSTERIOR RECATEGORIZACIÓN.-